EDAD: 58 años
MOTIVO DEL ESTUDIO: Tumoración en mama izquierda.
HISTORIA FAMILIAR: No
TRATAMIENTO HORMONAL: No
FUM: hace 10 años
HIJOS: 5

MAMOGRAFÍA DIGITAL BILATERAL CRÁNEO-CAUDAL Y MEDIO LATERAL OBLÍCUAS
LAS MAMAS ESTÁN COMPUESTAS POR SECTORES DISPERSOS DE DENSIDAD FIBROGLANDULAR (TIPO B).
EN EL CSE, PLANO POSTERIOR DE LA MAMA IZQUIERDA, SE VISUALIZA UNA IMAGEN NODULAR HIPERDENSA, IRREGULAR Y DE MÁRGENES ESPICULADOS, DE 12 MM DE DIÁMETRO MAYOR, ASOCIADA A RETRACCIÓN CUTÁNEA.
SE OBSERVAN CALCIFICACIONES PUNTIFORMES AISLADAS EN AMBAS MAMAS.
IMÁGENES NODULARES CON CARACTERES GANGLIONARES EN AMBAS REGIONES PECTOAXILARES.
CONCLUSIÓN:
- IMAGEN NODULAR DE TIPO ESTELAR EN MAMA IZQUIERDA.
- BI-RADS 5 (Según la ACR).
RECOMENDACIONES:
- SE SUGIERE ECOGRAFÍA MAMARIA Y CARACTERIZACIÓN HISTOLÓGICA.